Edad: 60 años
Indicación: Control
Historia familiar: Prima(s)
Tratamiento hormonal: No
FUM: hace 13 años
Número de hijos: 3

MAMOGRAFÍA DIGITAL BILATERAL CRÁNEO-CAUDAL Y MEDIO LATERAL OBLÍCUAS
NO SE OBSERVAN ALTERACIONES CUTÁNEAS NI DEL MAMELÓN.
LAS MAMAS ESTÁN COMPUESTAS POR SECTORES DISPERSOS DE DENSIDAD FIBROGLANDULAR (TIPO B).
NO SE OBSERVAN CALCIFICACIONES SOSPECHOSAS.
SE VISUALIZAN CALCIFICACIONES VASCULARES Y PUNTIFORMES AISLADAS EN AMBAS MAMAS.
IMÁGENES NODULARES CON CARACTERES GANGLIONARES EN AMBAS REGIONES PECTOAXILARES.
SIN CAMBIOS SIGNIFICATIVOS CON RESPECTO A MAMOGRAFÍAS ANTERIORES REALIZADAS EN EL 2017, 2018, 2019 Y 2020.
CONCLUSIÓN:
- CALCIFICACIONES CON CARACTERES BENIGNOS EN AMBAS MAMAS.
- BI-RADS 2 (Según la ACR).
RECOMENDACIONES:
- SE SUGIERE CORRELACIÓN CON ECOGRAFÍA MAMARIA Y CONTROL ANUAL.